EDAD: 47 años
MOTIVO: Control
ANTECEDENTES FAMILIARES: No
TRATAMIENTO HORMONAL: T4
ÚLTIMA MENSTRUACIÓN: hace 1 año
NÚMERO DE HIJOS: 0

MAMOGRAFÍA DIGITALIZADA BILATERAL CRÁNEO-CAUDAL Y MEDIO LATERAL OBLÍCUAS
NO SE OBSERVAN ALTERACIONES CUTÁNEAS NI DEL PEZÓN.
LAS MAMAS ESTÁN COMPUESTAS POR TEJIDO ADIPOSO CASI EN SU TOTALIDAD (TIPO A).
EN EL CSE, PLANO POSTERIOR DE LA MAMA DERECHA, IMPRESIONA UNA OPACIDAD NODULAR OVALADA, ISODENSA, CIRCUNSCRITA, DE 10 MM DE DIÁMETRO MAYOR, EVIDENCIADA COMO ASIMETRÍA FOCAL EN MAMOGRAFÍA ANTERIOR. ADYACENTE A LA MISMA, SE VISUALIZA OTRA IMAGEN NODULAR MÁS PEQUEÑA Y DE SIMILARES CARÁCTERÍSTICAS QUE LA ANTERIOR, QUE MIDE 6 MM DE DIÁMETRO MAYOR, CON CARACTERES DE GANGLIO LINFÁTICO INTRAMAMARIO.
SE EVIDENCIAN CALCIFICACIONES AISLADAS CON CARACTERES DE BENIGNIDAD EN AMBAS MAMAS.
NO SE OBSERVAN CALCIFICACIONES SOSPECHOSAS.
IMÁGENES NODULARES CON CARACTERES GANGLIONARES, EN AMBAS REGIONES PECTOAXILARES.
CONCLUSIÓN:
- IMAGEN NODULAR DE NATURALEZA A DETERMINAR EN LA MAMA DERECHA.
- IMAGEN NODULAR CON CARÁCTER DE GLI EN LA MAMA DERECHA.
- CALCIFICACIONES CON CARACTERES BENIGNOS EN AMBAS MAMAS.
- BI-RADS 0 (Según la ACR). Requerirá de estudio complementario.
RECOMENDACIONES:
- SE SUGIERE ECOGRAFÍA MAMARIA PARA POSTERIOR RECATEGORIZACIÓN.